Edad: 66 años
Motivo del estudio: Control
Historia familiar: No
Terapia hormonal: No
FUM: hace 12 años
Hijos: 3
MAMOGRAFÍA DIGITALIZADA BILATERAL CRÁNEO-CAUDAL Y MEDIO LATERAL OBLÍCUAS
No se observan alteraciones cutáneas ni del pezón.
Las mamas están compuestas por tejido adiposo casi en su totalidad (ACR tipo a).
En la incidencia CC, región externa, plano anterior de la mama derecha, impresiona un área de asimetría, de aspecto nodular, descrita como opacidad nodular en mamografía anterior.
No se visualizan calcificaciones sospechosas de malignidad.
Imágenes nodulares con caracteres ganglionares en ambas regiones pectoaxilares, algunos parcialmente visualizados.
CONCLUSIÓN Y VALORACIÓN:
- Asimetría nodular en mama derecha.
- BI-RADS ® 0 (según la ACR).
RECOMENDACIONES:
- Se sugiere correlación con ecografía mamaria para posterior recategorización.